Edad: 40 años
Motivo: Primer control mamográfico
Antecedentes familiares: No
Tratamiento hormonal: No
FUM: el mes pasado
Número de hijos: 2

MAMOGRAFÍA DIGITALIZADA BILATERAL CRÁNEO-CAUDAL Y MEDIO LATERAL OBLÍCUAS
No se observan alteraciones cutáneas ni del pezón.
Las mamas están compuestas por sectores dispersos de densidad fibroglandular (ACR tipo b).
No se logra apreciar nódulos, asimetrías ni áreas de distorsión parenquimatosa.
No se visualizan calcificaciones sospechosas de malignidad.
Imagen nodular visualizado parcialmente, con carácter ganglionar, en la región pectoaxilar izquierda.
No se cuenta con mamografía previa para informe comparativo.
Última ecografía mamaria con la que contamos informa mamas normales.
CONCLUSIÓN:
- Mamografía dentro de los parámetros normales para la edad de la paciente.
- BI-RADS ® 1 (según la ACR).
RECOMENDACIONES:
- Se sugiere control mamográfico anual.